EDAD: 68 años
MOTIVO: Control
ANTECEDENTES FAMILIARES: No
TERAPIA HORMONAL: No
ÚLTIMA MENSTRUACIÓN: hace 27 años
HIJOS: 3
MAMOGRAFÍA DIGITALIZADA BILATERAL CRÁNEO-CAUDAL Y MEDIO LATERAL OBLÍCUAS
No se observan alteraciones cutáneas ni del pezón.
Las mamas están compuestas por sectores dispersos de densidad fibroglandular (ACR tipo b).
En la unión de cuadrantes externos, plano anterior de la mama derecha, se visualiza una imagen nodular redondeada, isodensa, circunscrita, de 5 mm de diámetro.
Se evidencian calcificaciones vasculares incipientes en ambas mamas y una calcificación redondeada aislada en la mama izquierda.
No se observan calcificaciones sospechosas de malignidad.
Las regiones pectoaxilares abarcadas se presentan libres.
No se cuenta con estudios previos para informe comparativo.
CONCLUSIÓN Y VALORACIÓN:
- Imagen nodular de naturaleza a determinar en la mama derecha.
- Calcificaciones con caracteres benignos en ambas mamas.
- BI-RADS ® 0 (según la ACR). Requerirá de estudio complementario.
RECOMENDACIONES:
- Se sugiere ecografía mamaria para posterior recategorización.